Edad: 45 años
Motivo: Control
Historia familiar: No
Tratamiento hormonal: No
FUM: este mes
Hijos: 3
MAMOGRAFÍA DIGITAL BILATERAL CRÁNEO-CAUDAL Y MEDIO LATERAL OBLÍCUAS
NO SE OBSERVAN ALTERACIONES CUTÁNEAS NI DEL MAMELÓN.
LAS MAMAS SE PRESENTAN HETEROGÉNEAMENTE DENSAS, QUE PODRÍA OCULTAR ALGUNOS NÓDULOS PEQUEÑOS (MAMAS TIPO B).
NO SE OBSERVAN CALCIFICACIONES SOSPECHOSAS.
SE VISUALIZAN CALCIFICACIONES PUNTIFORMES AISLADAS EN AMBAS MAMAS.
LAS REGIONES PECTOAXILARES ABARCADAS SE PRESENTAN LIBRES.
CONCLUSIÓN:
- MAMAS CON ÁREAS DENSAS.
- CALCIFICACIONES CON CARACTERES BENIGNOS EN AMBAS MAMAS.
- BI-RADS 2 (Según la ACR).
RECOMENDACIONES:
- SE SUGIERE CORRELACIÓN CON ECOGRAFÍA MAMARIA DEBIDO AL PATRÓN MAMOGRÁFICO.